Edad: 73 años
Indicación: Control
Historia familiar: Hermana(s)
Tratamiento hormonal: No
Última menstruación: hace 21 años
Número de hijos: 1
MAMOGRAFÍA DIGITALIZADA BILATERAL CRÁNEO-CAUDAL Y MEDIO LATERAL OBLÍCUAS
No se observan alteraciones cutáneas ni del pezón.
Las mamas están compuestas por sectores dispersos de densidad fibroglandular, observándose mayor confluencia estromal en ambos cuadrantes superoexternos (mamas tipo b).
En el CSE, plano posterior de la mama izquierda, impresiona un área de asimetría focal, la cual requerirá de evaluación complementaria.
No se observan calcificaciones sospechosas.
Se visualizan calcificaciones vasculares incipientes y redondeadas aisladas en ambas mamas.
Imágenes nodulares con caracteres ganglionares, en la región pectoaxilar derecha.
CONCLUSIÓN:
- Área de asimetría focal en la mama izquierda.
- Calcificaciones con caracteres benignos en ambas mamas.
- Bi-rads 0 (según la ACR). Requerirá de estudio complementario.
RECOMENDACIONES:
- Se sugiere ecografía mamaria para posterior recategorización.